Edad: 57 años
Motivo del estudio: Control
Antecedentes familiares: Tía(s)
Tratamiento hormonal: Si
FUM: hace 10 años
Número de hijos: 1

MAMOGRAFÍA DIGITALIZADA BILATERAL CRÁNEO-CAUDAL Y MEDIO LATERAL OBLÍCUAS
No se observan alteraciones cutáneas ni del pezón.
Las mamas están compuestas por sectores dispersos de densidad fibroglandular (ACR tipo b).
Se evidencian calcificaciones vasculares incipientes y puntiformes aisladas en ambas mamas.
No se visualizan calcificaciones sospechosas de malignidad.
Las regiones pectoaxilares abarcadas se presentan libres.
No se cuenta con estudios previos para informe comparativo.
IMPRESIÓN DIAGNÓSTICA Y VALORACIÓN:
- Calcificaciones con caracteres benignos en ambas mamas.
- BI-RADS ® 2 (según la ACR).
RECOMENDACIONES:
- Se sugiere control anual.